Edad: 56 años
Motivo del estudio: Control
Historia familiar: No
Terapia hormonal: Si
FUM: hace 16 años
Número de hijos: 3

MAMOGRAFÍA DIGITAL BILATERAL CRÁNEO-CAUDAL Y MEDIO LATERAL OBLÍCUAS
NO SE OBSERVAN ALTERACIONES CUTÁNEAS NI DEL MAMELÓN.
LAS MAMAS ESTÁN COMPUESTAS POR SECTORES DISPERSOS DE DENSIDAD FIBROGLANDULAR, OBSERVÁNDOSE MAYOR CONFLUENCIA ESTROMAL EN AMBAS REGIONES RETROAREOLARES (TIPO B).
NO SE OBSERVAN CALCIFICACIONES SOSPECHOSAS.
SE VISUALIZAN CALCIFICACIONES VASCULARES INCIPIENTES Y PUNTIFORMES AISLADAS EN AMBAS MAMAS.
LAS REGIONES PECTOAXILARES ABARCADAS SE PRESENTAN LIBRES.
CONCLUSIÓN:
- CALCIFICACIONES CON CARACTERES BENIGNOS EN AMBAS MAMAS.
- BI-RADS 2 (Según la ACR).
RECOMENDACIONES:
- SE SUGIERE CONTROLES HABITUALES.